Edad: 64 años
Indicación: Control
Historia familiar: Madre
Tratamiento hormonal: No
Última menstruación: hace 10 años
Hijos: 1
MAMOGRAFÍA DIGITAL BILATERAL CRÁNEO-CAUDAL Y MEDIO LATERAL OBLÍCUAS
NO SE OBSERVAN ALTERACIONES CUTÁNEAS NI DEL MAMELÓN.
LAS MAMAS ESTÁN COMPUESTAS POR SECTORES DISPERSOS DE DENSIDAD FIBROGLANDULAR (MAMAS TIPO B).
EN LA MAMA IZQUIERDA SE VISUALIZAN DOS IMÁGENES NODULARES OVALADAS, ISODENSAS, CIRCUNSCRITAS, UNA EN LA UNIÓN DEL CUADRANTE INTERNO, PLANO MEDIO, DE 6 MM DE DIÁMETRO, Y LA OTRA EN EL CII, PLANO POSTERIOR, DE 5 MM DE DIÁMETRO MAYOR.
NO SE OBSERVAN CALCIFICACIONES SOSPECHOSAS.
SE EVIDENCIAN CALCIFICACIONES PUNTIFORMES AISLADAS EN AMBAS MAMAS.
IMÁGENES NODULARES CON CARACTERES GANGLIONARES EN AMBAS REGIONES PECTOAXILARES.
CONCLUSIÓN:
- IMÁGENES NODULARES DE NATURALEZA A DETERMINAR EN MAMA IZQUIERDA.
- CALCIFICACIONES CON CARACTERES BENIGNOS EN AMBAS MAMAS.
- BI-RADS 0 (Según la ACR). Requerirá de estudio complementario.
RECOMENDACIONES:
- SE SUGIERE ECOGRAFÍA MAMARIA PARA POSTERIOR RECATEGORIZACIÓN.